Edad: 43 años
Indicación: Control
Antecedentes familiares: Abuela(s)
Tratamiento hormonal: T4
FUM: el mes pasado
Hijos: 0
MAMOGRAFÍA DIGITALIZADA BILATERAL CRÁNEO-CAUDAL Y MEDIO LATERAL OBLÍCUAS
No se observan alteraciones cutáneas ni del pezón.
Las mamas son muy densas, lo que disminuye la sensibilidad mamográfica (ACR tipo d).
No se visualizan calcificaciones sospechosas de malignidad.
Se evidencian calcificaciones redondeadas aisladas en ambas mamas.
Imágenes nodulares con caracteres ganglionares en ambas regiones pectoaxilares.
Sin cambios significativos con respecto a mamografía anterior.
CONCLUSIÓN Y VALORACIÓN:
- Mamas densas.
- Calcificaciones con caracteres benignos en ambas mamas.
- BI-RADS ® 2 (según la ACR).
RECOMENDACIONES:
- Se sugiere correlación con ecografía mamaria debido al patrón mamográfico.